EDAD: 48 años
MOTIVO DEL ESTUDIO: Control
HISTORIA FAMILIAR: No
TERAPIA HORMONAL: No
ÚLTIMA MENSTRUACIÓN: el mes pasado
NÚMERO DE HIJOS: 2
MAMOGRAFÍA DIGITAL BILATERAL CRÁNEO-CAUDAL Y MEDIO LATERAL OBLÍCUAS
NO SE OBSERVAN ALTERACIONES CUTÁNEAS NI DEL MAMELÓN.-
LAS MAMAS SE PRESENTAN HETEROGÉNEAMENTE DENSAS, QUE PODRÍA OCULTAR ALGUNOS NÓDULOS PEQUEÑOS (TIPO C).
EN EL CSE, PLANO POSTERIOR DE LA MAMA DERECHA, SE VISUALIZAN AL MENOS TRES IMÁGENES NODULARES OVALADAS, ISODENSAS, CIRCUNSCRITAS, QUE MIDEN 4, 5 Y 15 MM DE DIÁMETRO MAYOR, LAS DOS PRIMERAS CON CARACTERES DE GANGLIOS LINFÁTICOS INTRAMAMARIOS.-
NO SE OBSERVAN CALCIFICACIONES SOSPECHOSAS.
IMÁGENES NODULARES CON CARACTERES GANGLIONARES EN AMBAS REGIONES PECTOAXILARES.-
CONCLUSIÓN:
- MAMAS CON ÁREAS DENSAS.-
- IMAGEN NODULAR DE NATURALEZA A DETERMINAR EN MAMA DERECHA.-
- IMÁGENES NODULARES CON CARACTERES DE GLI EN MAMA DERECHA.-
- BI-RADS 0 (Según la ACR). Requerirá de estudio complementario.-
RECOMENDACIONES:
- SE SUGIERE ECOGRAFÍA MAMARIA Y CORRELACIÓN CON ESTUDIOS ANTERIORES PARA POSTERIOR RECATEGORIZACIÓN.